Edad: 35 años
Indicación: Primer control mamográfico
Antecedentes familiares: Tía(s)
Tratamiento hormonal: ACO
Última menstruación: el mes pasado
Hijos: 1

MAMOGRAFÍA DIGITALIZADA BILATERAL CRÁNEO-CAUDAL Y MEDIO LATERAL OBLÍCUAS
NO SE OBSERVAN ALTERACIONES CUTÁNEAS NI DEL PEZÓN.
LAS MAMAS SE PRESENTAN HETEROGÉNEAMENTE DENSAS QUE PODRÍA OCULTAR ALGUNOS NÓDULOS PEQUEÑOS (MAMAS TIPO C).
EN LA INCIDENCIA MLO, REGIÓN SUGPERIOR DE LA MAMA IZQUIERDA, SE OBSERVA ÁREA DE MAYOR DENSIDAD, LA CUAL SE DISPERSA EN LA INCIDENCIA CC Y NO TIENE TRADUCCIÓN ECOGRÁFICA.
NO SE OBSERVAN CALCIFICACIONES SOSPECHOSAS.
IMÁGENES NODULARES CON CARACTERES GANGLIONARES EN AMBAS REGIONES PECTOAXILARES.
CONCLUSIÓN:
- MAMAS CON ÁREAS DENSAS.
ECOGRAFÍA MAMARIA DE FECHA 27-10-21 INFORMA FORMACIONES QUÍSTICAS SIMPLES EN LA MAMA IZQUIERDA, LAS CUALES NO PRESENTAN TRADUCCIÓN MAMOGRÁFICA. BI-RADS 2 (Según la ACR).
RECOMENDACIONES:
- SE SUGIERE CONTROLES SEGÚN CRITERIO DEL MÉDICO TRATANTE.